Edad: 76 años
Indicación: Primer control mamográfico
Antecedentes familiares: No
Terapia hormonal: No
FUM: hace 26 años
Hijos: 2

MAMOGRAFÍA DIGITALIZADA BILATERAL CRÁNEO-CAUDAL Y MEDIO LATERAL OBLÍCUAS
No se observan alteraciones cutáneas. Impresiona pezón umbilicado bilateral.
Las mamas están compuestas por sectores dispersos de densidad fibroglandular (ACR tipo b).
En el CSE, plano medio de la mama derecha, se observa una imagen nodular ovalada, isodensa, circunscrita, de 5 mm de diámetro mayor, con caracteres de ganglio linfático intramamario.
Se evidencian calcificaciones vasculares incipientes en ambas mamas.
No se visualizan calcificaciones sospechosas de malignidad.
Imágenes nodulares con caracteres ganglionares en ambas regiones pectoaxilares.
No se cuenta con estudios previos para informe comparativo.
CONCLUSIÓN Y VALORACIÓN:
- Imagen nodular con carácter de GLI en la mama derecha.
- Calcificaciones con caracteres benignos en ambas mamas.
- BI-RADS ® 2 (según la ACR).
RECOMENDACIONES:
- Se sugiere control mamográfico anual.